Edad: 37 años
Motivo: Control
Historia familiar: No
Tratamiento hormonal: No
Última menstruación: el mes pasado
Hijos: 3

MAMOGRAFÍA DIGITAL BILATERAL CRÁNEO-CAUDAL Y MEDIO LATERAL OBLÍCUAS
NO SE OBSERVAN ALTERACIONES CUTÁNEAS NI DEL MAMELÓN.
LAS MAMAS SE PRESENTAN HETEROGÉNEAMENTE DENSAS QUE PODRÍA OCULTAR ALGUNOS NÓDULOS PEQUEÑOS (MAMAS TIPO C).
NO SE OBSERVAN CALCIFICACIONES SOSPECHOSAS.
IMÁGENES NODULARES CON CARACTERES GANGLIONARES EN AMBAS REGIONES PECTOAXILARES.
SIN CAMBIOS SIGNIFICATIVOS CON RESPECTO A MAMOGRAFÍA ANTERIOR.
CONCLUSIÓN:
- MAMAS CON ÁREAS DENSAS.
- ECOGRAFÍA MAMARIA ANTERIOR INFORMA IMAGEN NODULAR SÓLIDA RETROAREOLAR IZQUIERDA.
- EN CONFRONTACIÓN MAMOGRÁFICA Y ECOGRÁFICA CORRESPONDE A BI-RADS 0 (Según la ACR).
RECOMENDACIONES:
- SE SUGIERE CORRELACIÓN CON ECOGRAFÍA MAMARIA ACTUALIZADA Y CONTROLARES SEGÚN CRITERIO DEL MÉDICO TRATANTE.